Edad: 62 años
Indicación: Cirugía conservadora de mama derecha por Cancer
Historia familiar: Tía(s)
Terapia hormonal: No
FUM: hace 17 años
Hijos: 4
MAMOGRAFÍA DIGITAL BILATERAL CRÁNEO-CAUDAL Y MEDIO LATERAL OBLÍCUA Y LATERAL ESTRICTA DE LA MAMA DERECHA
LAS MAMAS ESTÁN COMPUESTAS POR SECTORES DISPERSOS DE DENSIDAD FIBROGLANDULAR (MAMAS TIPO B).
EN LA UNIÓN DE CUADRANTES SUPERIORES DE LA MAMA DERECHA, SE VISUALIZA RETRACCIÓN CUTÁNEA CON UN ÁREA DE DISTORSIÓN DE LA ARQUITECTURA PARENQUIMATOSA A ESE NIVEL, A CORRELACIONAR CON ANTECEDENTE QUIRÚRGICO DE LA PACIENTE.
NO SE OBSERVAN CALCIFICACIONES SOSPECHOSAS.
SE EVIDENCIAN CALCIFICACIONES VASCULARES INCIPIENTES Y PUNTIFORMES AISLADAS EN AMBAS MAMAS.
IMÁGENES NODULARES CON CARACTERES GANGLIONARES EN AMBAS REGIONES PECTOAXILARES.
SIN CAMBIOS SIGNIFICATIVOS CON RESPECTO A MAMOGRAFÍA ANTERIOR REALIZADA EL 14-01-21 EN ESTE MISMO SERVICIO.
CONCLUSIÓN:
- ÁREA DE DISTORSIÓN PARENQUIMATOSA EN MAMA DERECHA, EN PROBABLE RELACIÓN A CAMBIOS POSQUIRÚRGICOS.
- CALCIFICACIONES CON CARACTERES BENIGNOS EN AMBAS MAMAS.
- BI-RADS 2 (Según la ACR).
RECOMENDACIONES:
- SE SUGIERE CONTROL MAMOGRÁFICO ANUAL.